EDAD: 42 años
MOTIVO: Control
HISTORIA FAMILIAR: No
TERAPIA HORMONAL: ACO
FUM: hace 5 meses
HIJOS: 3
MAMOGRAFÍA DIGITALIZADA BILATERAL CRÁNEO-CAUDAL Y MEDIO LATERAL OBLÍCUAS
No se observan alteraciones cutáneas ni del pezón.
Las mamas son muy densas, lo que disminuye la sensibilidad mamográfica (ACR tipo d).
No se observan calcificaciones sospechosas de malignidad.
Se evidencian calcificaciones puntiformes aisladas en ambas mamas.
Imágenes nodulares con caracteres ganglionares, en ambas regiones pectoaxilares.
No se cuenta con estudios previos para informe comparativo.
CONCLUSIÓN:
- Mamas densas.
- Calcificaciones con caracteres benignos en ambas mamas.
- BI-RADS ® 2 (según la ACR).
RECOMENDACIONES:
- Se sugiere ecografía mamaria debido al patrón mamográfico.